Edad: 59 años
Indicación: Primer control mamográfico
Historia familiar: No
Tratamiento hormonal: No
Última menstruación: hace 14 años
Hijos: 9
MAMOGRAFÍA DIGITAL BILATERAL CRÁNEO-CAUDAL Y MEDIO LATERAL OBLÍCUAS
NO SE OBSERVAN ALTERACIONES CUTÁNEAS NI DEL MAMELÓN.
LAS MAMAS ESTÁN COMPUESTAS POR SECTORES DISPERSOS DE DENSIDAD FIBROGLANDULAR (MAMAS TIPO B).
NO SE OBSERVAN CALCIFICACIONES SOSPECHOSAS.
SE EVIDENCIAN CALCIFICACIONES VASCULARES EN AMBAS MAMAS.
IMÁGENES NODULARES CON CARACTERES GANGLIONARES EN AMBAS REGIONES PECTOAXILARES.
CONCLUSIÓN:
- CALCIFICACIONES CON CARACTERES BENIGNOS EN AMBAS MAMAS.
ECOGRAFÍA MAMARIA DE FECHA 26-02-22 INFORMA QUISTES SIMPLES EN LA MAMA IZQUIERDA.
- BI-RADS 2 (Según la ACR).
RECOMENDACIONES:
- SE SUGIERE CONTROL ANUAL.